EDAD: 46 años
INDICACIÓN: Control (¿nódulos en mama derecha?)
HISTORIA FAMILIAR: No
TERAPIA HORMONAL: T4
ÚLTIMA MENSTRUACIÓN: este mes
HIJOS: 0
MAMOGRAFÍA DIGITAL BILATERAL CRÁNEO-CAUDAL Y MEDIO LATERAL OBLÍCUAS
NO SE OBSERVAN ALTERACIONES CUTÁNEAS NI DEL MAMELÓN.
LAS MAMAS ESTÁN COMPUESTAS POR SECTORES DISPERSOS DE DENSIDAD FIBROGLANDULAR (MAMAS TIPO B).
NO SE OBSERVAN CALCIFICACIONES SOSPECHOSAS.
SE VISUALIZAN CALCIFICACIONES PUNTIFORMES AISLADAS EN AMBAS MAMAS.
IMÁGENES NODULARES CON CARACTERES GANGLIONARES EN AMBAS REGIONES PECTOAXILARES.
SIN CAMBIOS SIGNIFICATIVOS CON RESPECTO A MAMOGRAFÍAS ANTERIORES.
CONCLUSIÓN:
- CALCIFICACIONES CON CARACTERES BENIGNOS EN AMBAS MAMAS.
- BI-RADS 2 (Según la ACR).
RECOMENDACIONES:
- SE SUGIERE CORRELACIÓN CON ECOGRAFÍA MAMARIA Y CONTROL MAMOGRÁFICO ANUAL.